Edad: 70 años
Motivo del estudio: Cirugía conservadora de mama izquierda por Cancer
Historia familiar: Hija
Terapia hormonal: No
Última menstruación: hace 20 años
Número de hijos: 3

MAMOGRAFÍA DIGITAL BILATERAL CRÁNEO-CAUDAL Y MEDIO LATERAL OBLÍCUAS
MAMAS ASIMÉTRICAS, SIENDO LA DE MENOR TAMAÑO LA DEL LADO IZQUIERDO.
LAS MAMAS ESTÁN COMPUESTAS POR TEJIDO ADIPOSO CASI EN SU TOTALIDAD (TIPO A).
EN EL CSE DE LA MAMA IZQUIERDA, SE VISULIZA RETRACCIÓN Y ENGROSAMIENTO CUTÁNEO, CON DISTORSIÓN DE LA ARQUITECTURA PARENQUIMATOSA A ESE NIVEL, ASOCIADO A CALCIFICACIONES DISTRÓFICAS, A CORRELACIONAR CON ANTECEDENTE QUIRÚRGICO.
EN EL CSE, PLANO MEDIO DE LA MAMA DERECHA, SE OBSERVA UNA PEQUEÑA IMAGEN NODULAR REDONDEADA, ISODENSA, CIRCUNSCRIPTA, DE 3 MM DE DIÁMETRO, CON CARACTERES DE GANGLIO LINFÁTICO INTRAMAMARIO.
SE OBSERVAN CALCIFICACIONES PUNTIFORMES AISLADAS EN AMBAS MAMAS, VASCULARES EN LA MAMA DERECHA Y ANULARES, CON CARACTERES DE QUISTES OLEOSOS, EN LA MAMA IZQUIERDA.
LAS REGIONES PECTOAXILARES ABARCADAS SE PRESENTAN LIBRES.
SIN CAMBIOS SIGNIFICATIVOS CON RESPECTO A MAMOGRAFÍA ANTERIOR REALIZADA EN FECHA 03-06-19 EN ESTE MISMO SERVICIO.
CONCLUSIÓN:
- DISTORSIÓN PARENQUIMATOSA EN MAMA IZQUIERDA EN PROBABLE RELACIÓN A CAMBIOS POSQUIRÚRGICOS.
- IMAGEN NODULAR CON CARÁCTER DE GLI EN MAMA DERECHA.
- CALCIFICACIONES CON CARACTERES BENIGNOS EN AMBAS MAMAS.
- BI-RADS 2 (Según la ACR).
RECOMENDACIONES:
- SE SUGIERE CONTROL MAMOGRÁFICO ANUAL.